EDAD: 40 años
INDICACIÓN: Control
HISTORIA FAMILIAR: Tía(s)
TRATAMIENTO HORMONAL: ACO
NÚMERO DE HIJOS: 2

MAMOGRAFÍA DIGITALIZADA BILATERAL CRÁNEO-CAUDAL Y MEDIO LATERAL OBLÍCUAS
No se observan alteraciones cutáneas ni del pezón.
Las mamas se presentan heterogéneamente densas que podría ocultar algunos nódulos pequeños (ACR tipo c).
En incidencia MLO, región superior, plano posterior de ambas mamas, se visualizan al menos tres imágenes nodulares de cada lado, ovaladas, isodensa, circunscritas, que miden entre 4 y 8 mm de diámetro mayor, con caracteres de ganglios linfáticos intramamarios.
En ambas incidencias MLO, región superior, plano posterior, impresionan dos imágenes nodulares ovaladas, de baja densidad, circunscritas y de fina pared radiopaca, que miden en promedio 30 mm de diámetro mayor, una de ellas, ubicada en el lado izquierdo, ya descrita en mamografía anterior (¿lipomas?).
Se evidencian calcificaciones redondeadas y puntiformes aisladas en ambas mamas.
No se visualizan calcificaciones sospechosas de malignidad.
Imágenes nodulares con caracteres ganglionares, en ambas regiones pectoaxilares.
CONCLUSIÓN Y VALORACIÓN:
- Mamas con áreas densas.
- Imágenes nodulares, de naturaleza a determinar, en ambas mamas.
- Imágenes nodulares con caracteres de GLI en ambas mamas.
- Calcificaciones con caracteres benignos en ambas mamas.
- BI-RADS ® 0 (según la ACR). Requerirá de estudio complementario.
RECOMENDACIONES:
- Se sugiere correlación con ecografía mamaria para posterior recategorización.